Edad: 56 años
Indicación: Control
Antecedentes familiares: No
Terapia hormonal: No
FUM: hace 13 años
Hijos: 4

MAMOGRAFÍA DIGITALIZADA BILATERAL CRÁNEO-CAUDAL Y MEDIO LATERAL OBLÍCUAS
NO SE OBSERVAN ALTERACIONES CUTÁNEAS NI DEL PEZÓN.
LAS MAMAS ESTÁN COMPUESTAS POR SECTORES DISPERSOS DE DENSIDAD FIBROGLANDULAR (MAMAS TIPO B).
EN LA INCIDENCIA CC, REGIÓN EXTERNA, PLANO ANTERIOR DE LA MAMA DERECHA, IMPRESIONA UN ÁREA DE ASIMETRÍA, LA CUAL REQUERIRÁ DE EVALUACIÓN COMPLEMENTARIA.
SE OBSERVAN CALCIFICACIONES VASCULARES EN AMBAS MAMAS, UNA ANULAR Y LINEALES GRUESAS CON CARACTERES DE CALCIFICACIONES DUCTALES EN LA MAMA DERECHA.
IMÁGENES NODULARES CON CARACTERES GANGLIONARES EN AMBAS REGIONES PECTOAXILARES.
CONCLUSIÓN:
- BI-RADS 0 (Según la ACR). Requerirá de estudio complementario.
RECOMENDACIONES:
- SE SUGIERE ECOGRAFÍA MAMARIA PARA POSTERIOR RECATEGORIZACIÓN.